Edad: 64 años
Motivo del estudio: Control
Historia familiar: Abuela(s)
Tratamiento hormonal: No
FUM: hace 22 años
Hijos: 3
MAMOGRAFÍA DIGITALIZADA BILATERAL CRÁNEO-CAUDAL Y MEDIO LATERAL OBLÍCUAS
No se observan alteraciones cutáneas. Impresiona pezón umbilicado bilateral.
Las mamas están compuestas por sectores dispersos de densidad fibroglandular (ACR tipo b).
No se logra apreciar nódulos, asimetrías ni distorsión de la arquitectura parenquimatosa.
No se visualizan calcificaciones sospechosas de malignidad.
Se evidencian calcificaciones vasculares incipientes en ambas mamas.
Imágenes nodulares con caracteres ganglionares en ambas regiones pectoaxilares.
No se cuenta con estudios anteriores para informe comparativo.
CONCLUSIÓN Y VALORACIÓN:
- Calcificaciones con caracteres benignos en ambas mamas.
- BI-RADS ® 2 (según la ACR).
RECOMENDACIONES:
- Se sugiere control anual.